Edad: 65 años
Motivo del estudio: Control
Historia familiar: No
Tratamiento hormonal: No
Última menstruación: hace 24 años
Número de hijos: 8
MAMOGRAFÍA DIGITAL BILATERAL CRÁNEO-CAUDAL Y MEDIO LATERAL OBLÍCUAS
NO SE OBSERVAN ALTERACIONES CUTÁNEAS NI DEL MAMELÓN.
LAS MAMAS ESTÁN COMPUESTAS POR SECTORES DISPERSOS DE DENSIDAD FIBROGLANDULAR (MAMAS TIPO B).
EN EL CSE, PLANO MEDIO DE LA MAMA IZQUIERDA, SE VISUALIZA UNA PEQUEÑA IMAGEN NODULAR OVALADA, ISODENSA, CIRCUNSCRITA, DE 5 MM DE DIÁMETRO MAYOR. OTRA IMAGEN DE SIMILARES CARACTERÍSTICAS SE OBSERVA EN LA INCIDENCIA MLO, REGIÓN SUPERIOR, PLANO POSTERIOR DE LA MAMA DERECHA, Y MIDE 4 MM DE DIÁMETRO MAYOR, AMBAS CON CARACTERES DE GANGLIOS LINFÁTICOS INTRAMAMARIOS.
NO SE OBSERVAN CALCIFICACIONES SOSPECHOSAS.
SE EVIDENCIAN CALCIFICACIONES VASCULARES INCIPIENTES EN AMBAS MAMAS.
IMÁGENES NODULARES CON CARACTERES GANGLIONARES EN AMBAS REGIONES PECTOAXILARES.
CONCLUSIÓN:
- IMÁGENES NODULARES CON CARACTERES DE GLI EN AMBAS MAMAS.
- CALCIFICACIONES CON CARACTERES BENIGNOS EN AMBAS MAMAS.
- BI-RADS 2 (Según la ACR).
RECOMENDACIONES:
- SE SUGIERE CORRELACIÓN CON ECOGRAFÍA MAMARIA Y CONTROL MAMOGRÁFICO ANUAL.